Edad: 63 años
Indicación: Control
Antecedentes familiares: No
Terapia hormonal: No
FUM: hace 11 años
Hijos: 3

MAMOGRAFÍA DIGITALIZADA BILATERAL CRÁNEO-CAUDAL Y MEDIO LATERAL OBLÍCUAS
No se observan alteraciones cutáneas ni del pezón.
Las mamas están compuestas por sectores dispersos de densidad fibroglandular (ACR tipo b).
En la incidencia MLO, región inferior, plano medio de la mama derecha, se visualiza un área de asimetría, de aspecto nodular, de 10 mm de diámetro mayor, descrito como nódulo circunscrito en mamografías anteriores.
No se evidencian calcificaciones sospechosas de malignidad.
Imágenes nodulares con caracteres ganglionares en ambas regiones pectoaxilares.
CONCLUSIÓN Y VALORACIÓN:
- Asimetría nodular en la mama derecha, la cual, según ecografía mamaria previa, correspondería a formación nodular sólida.
Última ecografía mamaria con la que contamos informa nódulos sólidos bilaterales.
- BI-RADS ® 3 (según la ACR).
RECOMENDACIONES:
- Se sugiere control semestral.